Edad: 71 años
Motivo: Control
Historia familiar: No
Terapia hormonal: No
FUM: hace 26 años
Hijos: 4

MAMOGRAFÍA DIGITAL BILATERAL CRÁNEO-CAUDAL Y MEDIO LATERAL OBLÍCUAS
NO SE OBSERVAN ALTERACIONES CUTÁNEAS NI DEL MAMELÓN.-
LAS MAMAS ESTÁN COMPUESTAS POR TEJIDO ADIPOSO CASI EN SU TOTALIDAD (TIPO A).
NO SE OBSERVAN CALCIFICACIONES SOSPECHOSAS.
SE EVIDENCIAN CALCIFICACIONES VASCULARES INCIPIENTES Y PUNTIFORMES AISLADAS EN AMBAS MAMAS.-
EN REGIÓN PECTOAXILAR DERECHA SE VISUALIZA ESTROMA MAMARIO ESCASO, COMPATIBLE CON MAMA ECTÓPICA.
IMÁGENES NODULARES CON CARACTERES GANGLIONARES DE ASPECTO HABITUAL, EN AMBAS REGIONES PECTOAXILARES.
CONCLUSIÓN:
- CALCIFICACIONES CON CARACTERES BENIGNOS EN AMBAS MAMAS.-
- IMAGEN SUGERENTE DE MAMA AXILAR DERECHA.-
- BI-RADS 2 (Según la ACR).
RECOMENDACIONES:
- SE SUGIERE CONTROL ANUAL.